Edad: 27 años
Motivo del estudio: Primer control mamográfico
Historia familiar: Hermana(s)
Terapia hormonal: No
Última menstruación: el mes pasado
Número de hijos: 0

MAMOGRAFÍA DIGITALIZADA BILATERAL CRÁNEO-CAUDAL Y MEDIO LATERAL OBLÍCUAS
No se observan alteraciones cutáneas ni del pezón.
Las mamas son muy densas, lo que disminuye la sensibilidad mamográfica (ACR tipo d).
No se visualizan calcificaciones sospechosas de malignidad.
Imágenes nodulares con caracteres ganglionares en la región pectoaxilar izquierda.
Ecografía mamaria informa mama dentro de los parámetros normales.
CONCLUSIÓN Y VALORACIÓN:
- Mamas densas.
- BI-RADS ® 1 (según la ACR).
RECOMENDACIONES:
- Se sugiere controles según criterio del médico tratante.